Edad: 45 años
Indicación: Control
Historia familiar: No
Tratamiento hormonal: No
FUM: este mes
MAMOGRAFÍA DIGITAL BILATERAL CRÁNEO-CAUDAL Y MEDIO LATERAL OBLÍCUAS
NO SE OBSERVAN ALTERACIONES CUTÁNEAS NI DEL MAMELÓN.-
LAS MAMAS SE PRESENTAN HETEROGÉNEAMENTE DENSAS QUE PODRÍA OCULTAR ALGUNOS NÓDULOS PEQUEÑOS (MAMAS TIPO C).-
EN EL CSE, PLANO ANTERIOR DE LA MAMA DERECHA, SE VISUALIZA UNA IMAGEN NODULAR OVALADA, ISODENSA, CIRCUNSCRIPTA, DE 5 MM DE DIÁMETRO MAYOR (GANGLIO LINFÁTICO INTRAMAMARIO?).-
NO SE OBSERVAN  CALCIFICACIONES SOSPECHOSAS.-
SE EVIDENCIAN CALCIFICACIONES PUNTIFORMES AISLADAS EN AMBAS MAMAS.-
IMÁGENES NODULARES CON CARACTERES GANGLIONARES EN AMBAS REGIONES PECTOAXILARES.-
CONCLUSIÓN:
- MAMAS CON ÁREAS DENSAS.-
- IMAGEN NODULAR DE NATURALEZA A DETERMINAR EN MAMA DERECHA.-
- CALCIFICACIONES CON CARACTERES BENIGNOS EN AMBAS MAMAS.-
- BI-RADS 0 (Según la ACR). Requerirá de estudio complementario.-
RECOMENDACIONES:
- SE SUGIERE ECOGRAFÍA MAMARIA PARA POSTERIOR RECATEGORIZACIÓN.-